Edad: 68 años
Motivo: Control
Antecedentes familiares: No
Tratamiento hormonal: No
FUM: hace 19 años
Hijos: 3

MAMOGRAFÍA DIGITAL BILATERAL CRÁNEO-CAUDAL Y MEDIO LATERAL OBLÍCUAS
NO SE OBSERVAN ALTERACIONES CUTÁNEAS NI DEL MAMELÓN.
LAS MAMAS ESTÁN COMPUESTAS POR TEJIDO ADIPOSO CASI EN SU TOTALIDAD (TIPO A).
NO SE OBSERVAN CALCIFICACIONES SOSPECHOSAS.
SE EVIDENCIAN CALCIFICACIONES VASCULARES INCIPIENTES Y PUNTIFORMES AISLADAS EN AMBAS MAMAS.
LAS REGIONES PECTOAXILARES ABARCADAS SE PRESENTAN LIBRES.
CONCLUSIÓN:
- CALCIFICACIONES CON CARACTERES BENIGNOS EN AMBAS MAMAS.
- BI-RADS 2 (Según la ACR).
RECOMENDACIONES:
- SE SUGIERE CONTROL ANUAL.